Edad: 47 años
Indicación: Control
Historia familiar: No
Terapia hormonal: No
FUM: hace 7 años
Número de hijos: 1
MAMOGRAFÍA DIGITALIZADA BILATERAL CRÁNEO-CAUDAL Y MEDIO LATERAL OBLÍCUAS
No se observan alteraciones cutáneas ni del pezón.
Las mamas se presentan heterogéneamente densas que podría ocultar algunos nódulos pequeños (ACR tipo c).
En ambas mamas impresionan algunas áreas de asimetrías, de aspecto nodular, no descritas en mamografía anterior, las cuales requerirán de evaluación complementaria.
Se evidencian calcificaciones puntiformes y redondeadas aisladas en ambas mamas.
No se visualizan calcificaciones sospechosas de malignidad.
Imágenes nodulares con caracteres ganglionares, en la región pectoaxilar izquierda.
CONCLUSIÓN Y VALORACIÓN:
- Mamas con áreas densas.
- Asimetrías nodulares bilaterales.
- Calcificaciones con caracteres benignos en ambas mamas.
- BI-RADS ® 0 (según la ACR). Requerirá de estudio complementario.
RECOMENDACIONES:
- Se sugiere correlación con ecografía mamaria para posterior recategorización.